Edad: 42 años
Motivo del estudio: Primer control mamográfico
Historia familiar: No
Tratamiento hormonal: T4
Última menstruación: hace 6 años
Hijos: 1

MAMOGRAFÍA DIGITAL BILATERAL CRÁNEO-CAUDAL Y MEDIO LATERAL OBLÍCUAS
NO SE OBSERVAN ALTERACIONES CUTÁNEAS NI DEL MAMELÓN.
LAS MAMAS SE PRESENTAN HETEROGÉNEAMENTE DENSAS QUE PODRÍA OCULTAR ALGUNOS NÓDULOS PEQUEÑOS (MAMAS TIPO C).
EN EL CSE, PLANO POSTERIOR DE LA MAMA IZQUIERDA, SE VISUALIZA UNA IMAGEN NODULAR REDONDEADA, ISODENSA, CIRCUSNCRITA, DE 6 MM DE DIÁMETRO (GANGLIO LINFÁTICO INTRAMAMARIO?).
NO SE OBSERVAN CALCIFICACIONES SOSPECHOSAS.
IMÁGENES NODULARES CON CARACTERES GANGLIONARES EN AMBAS REGIONES PECTOAXILARES.
CONCLUSIÓN:
- MAMAS CON ÁREAS DENSAS.
- IMAGEN NODULAR DE NATURALEZA A DETERMINAR EN MAMA IZQUIERDA.
- BI-RADS 0 (Según la ACR). Requerirá de estudio complementario.
RECOMENDACIONES:
- SE SUGIERE ECOGRAFÍA MAMARIA PARA POSTERIOR RECATEGORIZACIÓN.